Edad: 49 años
Motivo del estudio: Primer control mamográfico
Historia familiar: No
Terapia hormonal: No
FUM: el mes pasado
Número de hijos: 2

MAMOGRAFÍA DIGITALIZADA BILATERAL CRÁNEO-CAUDAL Y MEDIO LATERAL OBLÍCUAS
No se observan alteraciones cutáneas ni del pezón.
Las mamas están compuestas por sectores dispersos de densidad fibroglandular (ACR tipo b).
En el CSE, plano medio de la mama derecha, se visualiza una pequeña imagen nodular ovalada, isodensa, circunscrita, de 3 mm de diámetro mayor, con caracteres de ganglio linfático intramamario.
No se observan calcificaciones sospechosas de malignidad.
Se evidencian calcificaciones vasculares incipientes en ambas mamas.
Imágenes nodulares con caracteres ganglionares en ambas regiones pectoaxilares.
No se cuenta con estudios anteriores para informe comparativo.
CONCLUSIÓN Y VALORACIÓN:
- Imagen nodular con carácter de GLI en la mama derecha.
- Calcificaciones con caracteres benignos en ambas mamas.
- BI-RADS ® 2 (según la ACR).
RECOMENDACIONES:
- Se sugiere correlación con ecografía mamaria y control mamográfico anual.